Edad: 41 años
Motivo del estudio: Mamas con prótesis
Antecedentes familiares: No
Tratamiento hormonal: No
FUM: hace más de 10 años
Hijos: 2
MAMOGRAFÍA DIGITALIZADA BILATERAL CRÁNEO-CAUDAL Y MEDIO LATERAL OBLÍCUAS
Mamas con prótesis de ubicación retroglandular.
Las mamas están compuestas por sectores dispersos de densidad fibroglandular (ACR tipo b).
En ambas mamas impresionan algunas pequeñas opacidades nodulares ovaladas, isodensas y de márgenes oscurecidos, que miden en promedio 6 mm de diámetro mayor.
Los implantes se presentan íntegros, sin deformaciones ni desplazamientos.
Se evidencian calcificaciones puntiformes aisladas en ambas mamas.
No se observan calcificaciones sospechosas de malignidad.
Imágenes nodulares con caracteres ganglionares, en ambas regiones pectoaxilares.
No se cuenta con estudios anteriores para informe comparativo.
CONCLUSIÓN Y VALORACIÓN:
-  Mamas con prótesis de aspecto conservado.
- Opacidades nodulares, de naturaleza a determinar, en ambas mamas.
- Calcificaciones con caracteres benignos en ambas mamas.
-  BI-RADS ® 0 (según la ACR). Requerirá de imágenes adicionales.
RECOMENDACIONES:
- Se sugiere correlación con ecografía mamaria para posterior recategorización.